Edad: 40 años
Motivo del estudio: Primer control mamográfico
Antecedentes familiares: No
Tratamiento hormonal: No
FUM: el mes pasado
Hijos: 5
MAMOGRAFÍA DIGITALIZADA BILATERAL CRÁNEO-CAUDAL Y MEDIO LATERAL OBLÍCUAS
No se observan alteraciones cutáneas ni del pezón.
Las mamas están compuestas por sectores dispersos de densidad fibroglandular (ACR tipo b).
No se visualizan calcificaciones sospechosas de malignidad.
Imágenes nodulares con caracteres ganglionares en ambas regiones pectoaxilares.
No se cuenta con estudios anteriores para informe comparativo.
CONCLUSIÓN Y VALORACIÓN:
- Mamografía dentro de los parámetros normales para la edad de la paciente.
- BI-RADS ® 1 (según la ACR).
RECOMENDACIONES:
- Se sugiere correlación con ecografía mamaria y control mamográfico anual.